Edad: 54 años
Indicación: Control
Antecedentes familiares: No
Terapia hormonal: No
FUM: hace 7 años
Número de hijos: 2

MAMOGRAFÍA DIGITAL BILATERAL CRÁNEO-CAUDAL Y MEDIO LATERAL OBLÍCUAS
NO SE OBSERVAN ALTERACIONES CUTÁNEAS NI DEL MAMELÓN.
LAS MAMAS ESTÁN COMPUESTAS POR TEJIDO ADIPOSO CASI EN SU TOTALIDAD (MAMAS TIPO A).
NO SE OBSERVAN CALCIFICACIONES SOSPECHOSAS.
SE EVIDENCIAN CALCIFICACIONES PUNTIFORMES AISLADAS EN AMBAS MAMAS.
LAS REGIONES PECTOAXILARES ABARCADAS SE PRESENTAN LIBRES.
EN ESTUDIO ACTUAL NO DELIMITAMOS IMAGEN NODULAR EN MAMA IZQUIERDA, DESCRITA EN MAMOGRAFÍAS ANTERIORES REALIZADAS EN EL 2019 Y 2021.
CONCLUSIÓN:
- CALCIFICACIONES CON CARACTERES BENIGNOS EN AMBAS MAMAS.
- BI-RADS 2 (Según la ACR).
RECOMENDACIONES:
- SE SUGIERE CORRELACIÓN CON ECOGRAFÍA MAMARIA Y CONTROL MAMOGRÁFICO ANUAL.